Edad: 42 años
Indicación: Nódulo en mama derecha - Control
Antecedentes familiares: No
Terapia hormonal: No
FUM: este mes
Número de hijos: 1
MAMOGRAFÍA DIGITAL BILATERAL CRÁNEO-CAUDAL Y MEDIO LATERAL OBLÍCUAS
NO SE OBSERVAN ALTERACIONES CUTÁNEAS NI DEL MAMELÓN.
LAS MAMAS SE PRESENTAN HETEROGÉNEAMENTE DENSAS QUE PODRÍA OCULTAR ALGUNOS NÓDULOS PEQUEÑOS (MAMAS TIPO C).
EN AMBAS MAMAS IMPRESIONAN ALGUNAS IMÁGENES NODULARES OVALADAS, ISODENSAS Y DE MÁRGENES OSCURECIDOS, LA DE MEJOR DELIMITACIÓN SE UBICA EN EL CSE, PLANO ANTERIOR DE LA MAMA DERECHA, Y MIDE 9 MM DE DIÁMETRO MAYOR.
NO SE OBSERVAN CALCIFICACIONES SOSPECHOSAS.
SE EVIDENCIAN CALCIFICACIONES PUNTIFORMES AISLADAS EN AMBAS MAMAS.
IMÁGENES NODULARES CON CARACTERES GANGLIONARES EN AMBAS REGIONES PECTOAXILARES, LA DEL LADO DERECHO PARCIALMENTE VISUALIZADA.
EN ESTUDIO ACTUAL LA IMAGEN NODULAR DELIMITADA EN MAMA DERECHA, IMPRESIONA LIGERAMENTE AUMENTADA DE TAMAÑO EN RELACIÓN A MAMOGRAFÍA ANTERIOR REALIZADA EN FECHA 31-07-21.
CONCLUSIÓN:
- MAMAS CON ÁREAS DENSAS.
- IMÁGENES NODULARES DE NATURALEZA A DETERMINAR EN AMBAS MAMAS.
- CALCIFICACIONES CON CARACTERES BENIGNOS EN AMBAS MAMAS.
- BI-RADS 0 (Según la ACR). Requerirá de estudio complementario.
RECOMENDACIONES:
- SE SUGIERE ECOGRAFÍA MAMARIA PARA POSTERIOR RECATEGORIZACIÓN.